Edad: 68 años
Motivo: Control
Historia familiar: Hermana(s)
Tratamiento hormonal: T4
FUM: hace 16 años
Número de hijos: 1

MAMOGRAFÍA DIGITALIZADA BILATERAL CRÁNEO-CAUDAL Y MEDIO LATERAL OBLÍCUAS
No se observan alteraciones cutáneas ni del pezón.
Las mamas están compuestas por sectores dispersos de densidad fibroglandular (ACR tipo b).
En ambas mamas impresionan algunas opacidades nodulares ovaladas, isodensas y de márgenes oscurecidos, que miden entre 4 y 10 mm de diámetro mayor, las cuales requerirán de evaluación ecográfica complementaria.
No se visualizan calcificaciones sospechosas de malignidad.
Se evidencian calcificaciones redondeadas aisladas en ambas mamas.
Imágenes nodulares con caracteres ganglionares en ambas regiones pectoaxilares.
No se cuenta con estudios previos para informe comparativo.
CONCLUSIÓN:
- Opacidades nodulares de naturaleza a determinar en ambas mamas.
- Calcificaciones con caracteres benignos en ambas mamas.
- BI-RADS ® 0 (según la ACR).
RECOMENDACIONES:
- Se sugiere ecografía mamaria para posterior recategorización.